Edad: 59 años
Indicación: Control
Historia familiar: No
Tratamiento hormonal: T4
FUM: hace 8 años
Número de hijos: 0
MAMOGRAFÍA DIGITALIZADA BILATERAL CRÁNEO-CAUDAL Y MEDIO LATERAL OBLÍCUAS
No se observan alteraciones cutáneas ni del pezón.
Las mamas están compuestas por sectores dispersos de densidad fibroglandular (ACR tipo b).
No se visualizan calcificaciones sospechosas de malignidad.
Se evidencian calcificaciones vasculares incipientes y puntiformes aisladas en ambas mamas.
Imágenes nodulares con caracteres ganglionares, en ambas regiones pectoaxilares.
En estudio actual no logramos delimitar opacidades nodulares en ambas mamas, descritos en mamografía anterior.
CONCLUSIÓN Y VALORACIÓN:
- Calcificaciones con caracteres benignos en ambas mamas.
- BI-RADS ® 2 (según la ACR).
RECOMENDACIONES:
- Se sugiere correlación con ecografía mamaria y control mamográfico anual.